EDAD: 45 años
MOTIVO: Control
ANTECEDENTES FAMILIARES: No
TRATAMIENTO HORMONAL: No
ÚLTIMA MENSTRUACIÓN: hace 4 años
HIJOS: 1

MAMOGRAFÍA DIGITAL BILATERAL CRÁNEO-CAUDAL Y MEDIO LATERAL OBLÍCUAS
NO SE OBSERVAN ALTERACIONES CUTÁNEAS NI DEL MAMELÓN.
LAS MAMAS SE PRESENTAN HETEROGÉNEAMENTE DENSAS QUE PODRÍA OCULTAR ALGUNOS NÓDULOS PEQUEÑOS (MAMAS TIPO C).
EN AMBAS MAMAS IMPRESIONAN ALGUNAS OPACIDADES NODULARES OVALADAS, ISODENSAS Y DE MÁRGENES OSCURECIDOS, QUE MIDEN ENTRE 3 Y 6 MM DE DIÁMETRO MAYOR.
NO SE OBSERVAN CALCIFICACIONES SOSPECHOSAS.
SE VISUALIZAN CALCIFICACIONES PUNTIFORMES AISLADAS EN AMBAS MAMAS.
IMÁGENES NODULARES CON CARACTERES GANGLIONARES EN AMBAS REGIONES PECTOAXILARES.
EN ESTUDIO ACTUAL SE EVIDENCIAN EN AMBAS MAMAS ALGUNAS OPACIDADES NODULARES, NO DELIMITADAS EN MAMOGRAFÍA ANTERIOR REALIZADA EN FECHA 18-06-19 EN ESTE MISMO SERVICIO.
CONCLUSIÓN:
- MAMAS CON ÁREAS DENSAS.
- OPACIDADES NODULARES DE NATURALEZA A DETERMINAR EN AMBAS MAMAS.
- CALCIFICACIONES CON CARACTERES BENIGNOS EN AMBAS MAMAS.
- BI-RADS 0 (Según la ACR). Requerirá de estudio complementario.
RECOMENDACIONES:
- SE SUGIERE ECOGRAFÍA MAMARIA PARA POSTERIOR RECATEGORIZACIÓN.